Edad: 61 años
Motivo: Primer control mamográfico
Antecedentes familiares: No
Tratamiento hormonal: No
Última menstruación: hace 18 años
Hijos: 4
MAMOGRAFÍA DIGITALIZADA BILATERAL CRÁNEO-CAUDAL Y MEDIO LATERAL OBLÍCUAS
Mama derecha: En la región retroareolar y abarcando también el plano medio, llama la atención área densa, irregular, asociada a microcalcificaciones y a engrosamiento cutáneo y trabecular difuso, en probable relación a edema. Adyacente a la misma, se visualizan varias opacidades nodulares ovaladas, isodensas y de márgenes oscurecidos, que miden entre 6 y 18 mm de diámetro mayor.
Mama izquierda: La mama está compuesta por sectores dispersos de densidad fibroglandular (tipo b). Se evidencian calcificaciones vasculares incipientes.
Imágenes nodulares con caracteres ganglionares en ambas regiones pectoaxilares, las del lado derecho visualizados parcialmente, las cuales impresionan de densidad aumentada y morfología alteradas.
CONCLUSIÓN:
- Área densa e irregular en región retroareolar de la mama derecha, asociada a microcalcificaciones.
- Engrosamiento trabecular difuso en mama derecha, en probable relación a edema.
- Opacidades nodulares de naturaleza a determinar en mama derecha.
- Adenopatía pectoaxilar derecha.
- Bi-rads 5 (según la ACR).
RECOMENDACIONES:
- Se sugiere ecografía mamaria y caracterización histológica de la lesión.